EDAD: 57 años
MOTIVO DEL ESTUDIO: Control
HISTORIA FAMILIAR: Madre
TERAPIA HORMONAL: No
ÚLTIMA MENSTRUACIÓN: hace 12 años
HIJOS: 4
MAMOGRAFÍA DIGITAL BILATERAL CRÁNEO-CAUDAL Y MEDIO LATERAL OBLÍCUAS
NO SE OBSERVAN ALTERACIONES CUTÁNEAS NI DEL PEZÓN.
LAS MAMAS SE PRESENTAN HETEROGÉNEAMENTE DENSAS QUE PODRÍA OCULTAR ALGUNOS NÓDULOS PEQUEÑOS (MAMAS TIPO C).
NO SE OBSERVAN CALCIFICACIONES SOSPECHOSAS.
SE VISUALIZAN CALCIFICACIONES VASCULARES INCIPIENTES Y PUNTIFORMES AISLADAS EN AMBAS MAMAS Y ANULARES EN LA MAMA DERECHA.
IMÁGENES NODULARES CON CARACTERES GANGLIONARES EN AMBAS REGIONES PECTOAXILARES.
SIN CAMBIOS SIGNIFICATIVOS CON RESPECTO A MAMOGRAFÍAS ANTERIORES REALIZADAS EN EL 2018, 2019 Y 2021EN ESTE MISMO SERVICIO.
CONCLUSIÓN:
- MAMAS CON ÁREAS DENSAS.
- CALCIFICACIONES CON CARACTERES BENIGNOS EN AMBAS MAMAS.
- BI-RADS 2 (Según la ACR).
RECOMENDACIONES:
- SE SUGIERE CORRELACIÓN CON ECOGRAFÍA MAMARIA DEBIDO AL PATRÓN MAMOGRÁFICO.